Edad: 56 años
Motivo del estudio: Control
Historia familiar: Hermana(s)
Tratamiento hormonal: No
FUM: hace 13 años
Hijos: 2
MAMOGRAFÍA DIGITAL BILATERAL CRÁNEO-CAUDAL Y MEDIO LATERAL OBLÍCUAS
NO SE OBSERVAN ALTERACIONES CUTÁNEAS NI DEL MAMELÓN.-
LAS MAMAS ESTÁN COMPUESTAS POR SECTORES DISPERSOS DE DENSIDAD FIBROGLANDULAR (MAMAS TIPO B).-
NO SE OBSERVAN CALCIFICACIONES SOSPECHOSAS.-
SE VISUALIZAN CALCIFICACIONES VASCULARES INCIPIENTES Y PUNTIFORMES AISLADAS EN AMBAS MAMAS.-
IMÁGENES NODULARES CON CARACTERES GANGLIONARES EN AMBAS REGIONES PECTOAXILARES.-
SIN CAMBIOS SIGNIFICATIVOS CON RESPECTO A MAMOGRAFÍAS ANTERIORES REALIZADAS EN EL 2016, 2017, 2018 Y 2018).-
CONCLUSIÓN:
- CALCIFICACIONES CON CARACTERES BENIGNOS EN AMBAS MAMAS.-
- BI-RADS 2 (Según la ACR).-
RECOMENDACIONES:
- SE SUGIERE CONTROLES HABITUALES.-